Edad: 55 años
Motivo: Control
Historia familiar: No
Tratamiento hormonal: No
FUM: hace 5 años
Número de hijos: 2
MAMOGRAFÍA DIGITAL BILATERAL CRÁNEO-CAUDAL Y MEDIO LATERAL OBLÍCUAS
Las mamas se presentan heterogéneamente densas que podrían ocultar algunos nódulos pequeños (mamas tipo c).
En la unión de cuadrantes superiores de la mama izquierda, se observa retracción cutánea, asociada a área de distorsión de la arquitectura parenquimatosa, a correlacionar con antecedente quirúrgico.
En ambas mamas se evidencian grupos de calcificaciones groseras “en palomitas de maíz”, algunos con imágenes nodulares asociadas, compatibles con fibroadenomas calcificados.
Se visualizan calcificaciones, puntiformes aisladas en ambas mamas.
Imágenes nodulares con caracteres ganglionares en la región pectoaxilar derecha.
Sin cambios significativos con respecto a mamografía anterior.
CONCLUSIÓN:
-  Mamas con áreas densas.
- Área de distorsión parenquimatosa en mama izquierda, en probable relación a cambios pos quirúrgicos.
- Imágenes con caracteres de fibroadenomas calcificados en ambas mamas.
- Calcificaciones con caracteres benignos en ambas mamas.
- BI-RADS 2 (Según la ACR).
RECOMENDACIONES:
- Se sugiere correlación con ecografía mamaria y control mamográfico anual.